Edad: 44 años
Motivo del estudio: Control
Historia familiar: No
Terapia hormonal: No
FUM: el mes pasado
Hijos: 0

MAMOGRAFÍA DIGITAL BILATERAL CRÁNEO-CAUDAL Y MEDIO LATERAL OBLÍCUAS
NO SE OBSERVAN ALTERACIONES CUTÁNEAS NI DEL MAMELÓN.
LAS MAMAS SE PRESENTAN HETEROGÉNEAMENTE DENSAS QUE PODRÍAN OCULTAR ALGUNOS NÓDULOS PEQUEÑOS, OBSERVÁNDOSE MAYOR CONFLUENCIA ESTROMAL EN AMBAS REGIONES RETROAREOLARES (MAMAS TIPO C).
EN AMBAS MAMAS IMPRESIONAN ALGUNAS OPACIDADES NODULARES OVALADAS, ISODENSAS Y DE MÁRGENES OSCURECIDOS, QUE MIDEN ENTRE 3 Y 6 MM DE DIÁMETRO MAYOR.
NO SE OBSERVAN CALCIFICACIONES SOSPECHOSAS.
SE EVIDENCIAN CALCIFICACIONES PUNTIFORMES AISLADAS EN AMBAS MAMAS, CON CARACTERES DE CALCIFICACIONES CUTÁNEAS.
LAS REGIONES PECTOAXILARES ABARCADAS SE PRESENTAN LIBRES.
SIN CAMBIOS SIGNIFICATIVOS CON RESPECTO A MAMOGRAFÍA ANTERIOR REALIZADA EL 28-07-18 EN ESTE MISMO SERVICIO.
CONCLUSIÓN:
- MAMAS CON ÁREAS DENSAS.
- OPACIDADES NODULARES DE NATURALEZA A DETERMINAR EN AMBAS MAMAS.
- CALCIFICACIONES CON CARACTERES BENIGNOS EN AMBAS MAMAS.
- BI-RADS 0 (Según la ACR).
RECOMENDACIONES:
- SE SUGIERE ECOGRAFÍA MAMARIA PARA POSTERIOR RECATEGORIZACIÓN.